EDAD: 45 años
MOTIVO: Nódulos mamarios bilaterales
ANTECEDENTES FAMILIARES: No
TERAPIA HORMONAL: ACO
ÚLTIMA MENSTRUACIÓN: este mes
NÚMERO DE HIJOS: 1
MAMOGRAFÍA DIGITALIZADA BILATERAL CRÁNEO-CAUDAL Y MEDIO LATERAL OBLÍCUAS
No se observan alteraciones cutáneas ni del pezón.
Las mamas se presentan heterogéneamente densas que podría ocultar algunos nódulos pequeños (ACR tipo c).
En ambas mamas se visualizan algunas opacidades nodulares ovaladas, isodensas y de márgenes oscurecidos, que miden entre 5 y 15 mm de diámetro mayor, sin cambios significativos con respecto a mamografía anterior.
Se evidencian calcificaciones vasculares incipientes y puntiformes aisladas en ambas mamas.
No se visualizan calcificaciones sospechosas de malignidad.
Las regiones pectoaxilares abarcadas se presentan libres.
IMPRESIÓN DIAGNÓSTICA Y VALORACIÓN:
- Mamas con áreas densas.
- Imágenes nodulares en ambas mamas, las cuales, según última ecografía mamaria con la que contamos, corresponderían a quistes simples.
- Calcificaciones con caracteres benignos en ambas mamas.
- En confrontación mamográfica y ecográfica, corresponde a BI-RADS ® 2 (según la ACR).
RECOMENDACIONES:
- Se sugiere correlación con ecografía mamaria actualizada y control mamográfico anual.